EDAD: 65 años
MOTIVO: Control
HISTORIA FAMILIAR: No
TRATAMIENTO HORMONAL: No
FUM: hace 11 años
HIJOS: 3

MAMOGRAFÍA DIGITALIZADA BILATERAL CRÁNEO-CAUDAL Y MEDIO LATERAL OBLÍCUAS
No se observan alteraciones cutáneas ni del pezón.
Las mamas se presentan heterogéneamente densas que podría ocultar algunos nódulos pequeños (mamas tipo c).
En la incidencia MLO, región retroareolar de la mama derecha, se visualiza un área de asimetría, la cual requerirá de evaluación complementaria.
No se observan calcificaciones sospechosas.
Se evidencian calcificaciones cutáneas difusas en ambas mamas y una calcificación grosera en la mama derecha.
Imágenes nodulares visualizados parcialmente, con caracteres ganglionares, en ambas regiones pectoaxilares.
CONCLUSIÓN:
- Mamas con áreas densas.
- Área de asimetría en la mama derecha.
- Calcificaciones con caracteres benignos en ambas mamas.
- Bi-rads 0 (según la ACR). Requerirá de estudio complementario.
RECOMENDACIONES:
- Se sugiere ecografía mamaria para posterior recategorización.